Edad: 65 años
Motivo: Control
Historia familiar: No
Terapia hormonal: T4
Última menstruación: hace 21 años
Hijos: 4
MAMOGRAFÍA DIGITALIZADA BILATERAL CRÁNEO-CAUDAL Y MEDIO LATERAL OBLÍCUAS
No se observan alteraciones cutáneas. Impresiona pezón umbilicado izquierdo.
Las mamas están compuestas por sectores dispersos de densidad fibroglandular (tipo b).
En el CSE, plano medio de la mama derecha, se visualiza una imagen nodular ovalada, isodensa, circunscrita, de 5 mm de diámetro mayor, con caracteres de ganglio linfático intramamario.
En el CII, plano medio de la mama izquierda, se visualizan al menos tres opacidades nodulares ovaladas, isodensas y de márgenes oscurecidos, que miden entre 4 y 7 mm de diámetro mayor.
No se observan calcificaciones sospechosas.
Se evidencian calcificaciones vasculares en ambas mamas.
Imagen nodular visualizado parcialmente, con carácter ganglionar, en la región pectoaxilar izquierda.
CONCLUSIÓN:
- Calcificaciones con caracteres benignos en ambas mamas.
- Imagen nodular con carácter de GLI en la mama derecha.
- Opacidades nodulares en la mama izquierda, las cuales, según ecografía mamaria previa, corresponderían a nódulos sólidos. Bi-rads 3 (según la ACR).
RECOMENDACIONES:
- Se sugiere control semestral.